EDAD: 45 años
MOTIVO: Mama con prótesis - Control
HISTORIA FAMILIAR: No
TERAPIA HORMONAL: ACO
ÚLTIMA MENSTRUACIÓN: este mes
NÚMERO DE HIJOS: 1

MAMOGRAFÍA DIGITALIZADA BILATERAL CRÁNEO-CAUDAL Y MEDIO LATERAL OBLÍCUAS
Mamas de ubicación retroglandular.
Las mamas se presentan heterogéneamente densas que podría ocultar algunos nódulos pequeños (mamas tipo c).
Los implantes se presentan íntegros, sin deformaciones ni desplazamientos.
No se observan calcificaciones sospechosas.
Se visualizan calcificaciones puntiformes aisladas en ambas mamas.
Imágenes nodulares con caracteres ganglionares en ambas regiones pectoaxilares.
CONCLUSIÓN:
- Mamas con prótesis.
- Mamas con áreas densas.
- Calcificaciones con caracteres benignos en ambas mamas.
- Bi-rads 2 (según la ACR).
RECOMENDACIONES:
- Se sugiere correlación con ecografía mamaria y controles según criterio del médico tratante.